Edad: 45 años
Indicación: Control
Antecedentes familiares: No
Tratamiento hormonal: No
FUM: este mes
Número de hijos: 5

MAMOGRAFÍA DIGITAL BILATERAL CRÁNEO-CAUDAL Y MEDIO LATERAL OBLÍCUAS
NO SE OBSERVAN ALTERACIONES CUTÁNEAS NI DEL MAMELÓN.
LAS MAMAS SE PRESENTAN HETEROGÉNEAMENTE DENSAS, SOBRE TODO EN AMBAS REGIONES RETROAREOLARES, QUE PODRÍA OCULTAR ALGUNOS NÓDULOS PEQUEÑOS (MAMAS TIPO C).
NO SE OBSERVAN CALCIFICACIONES SOSPECHOSAS.
IMÁGENES NODULARES CON CARACTERES GANGLIONARES EN AMBAS REGIONES PECTOAXILARES.
SIN CAMBIOS SIGNIFICATIVOS CON RESPECTO A MAMOGRAFÍA ANTERIOR DE FECHA 11-07-17.
CONCLUSIÓN:
- MAMAS CON ÁREAS DENSAS.
- BI-RADS 1 (Según la ACR).
RECOMENDACIONES:
- SE SUGIERE CORRELACIÓN CON ECOGRAFÍA MAMARIA DEBIDO AL PATRÓN MAMOGRÁFICO.